Edad: 68 años
Motivo del estudio: Primer control mamográfico
Historia familiar: No
Terapia hormonal: No
Última menstruación: hace 23 años
Hijos: 1
MAMOGRAFÍA DIGITALIZADA BILATERAL CRÁNEO-CAUDAL Y MEDIO LATERAL OBLÍCUAS
No se observan alteraciones cutáneas ni del pezón.
Las mamas están compuestas por sectores dispersos de densidad fibroglandular (ACR tipo b).
En el CSE, plano posterior de la mama derecha, se visualizan dos imágenes nodulares ovaladas, isodensas, circunscritas, que miden 5 y 6 mm de diámetro mayor, con caracteres de ganglios linfáticos intramamarios.
No se observan calcificaciones sospechosas.
Se evidencian calcificaciones anulares difusas en ambas mamas.
Imágenes nodulares con caracteres ganglionares en ambas regiones pectoaxilares.
CONCLUSIÓN:
- Imágenes nodulares con caracteres de GLI en la mama derecha.
- Calcificaciones con caracteres benignos en ambas mamas.
- BI-RADS ® 2 (según la ACR).
RECOMENDACIONES:
- Se sugiere control anual.